Edad: 41 años
Motivo del estudio: Control
Historia familiar: No
Tratamiento hormonal: No
Última menstruación: este mes
Hijos: 1

MAMOGRAFÍA DIGITAL BILATERAL CRÁNEO-CAUDAL Y MEDIO LATERAL OBLÍCUAS
NO SE OBSERVAN ALTERACIONES CUTÁNEAS NI DEL MAMELÓN.
LAS MAMAS SE PRESENTAN HETEROGÉNEAMENTE DENSAS EN AMBOS CUADRANTES SUPEROEXTERNOS, QUE PODRÍA OCULTAR ALGUNOS NÓDULOS PEQUEÑOS, EL RESTO DE LAS DOS MAMAS SE COMPONE DE SECTORES DISPERSOS DE DENSIDAD FIBROGLANDULAR (MAMAS TIPO C).
NO SE OBSERVAN CALCIFICACIONES SOSPECHOSAS.
SE VISUALIZAN CALCIFICACIONES PUNTIFORMES AISLADAS EN AMBAS MAMAS.
IMÁGENES NODULARES CON CARACTERES GANGLIONARES EN AMBAS REGIONES PECTOAXILARES.
CONCLUSIÓN:
- MAMAS CON ÁREAS DENSAS.
- CALCIFICACIONES CON CARACTERES BENIGNOS EN AMBAS MAMAS.
- BI-RADS 2 (Según la ACR).
RECOMENDACIONES:
- SE SUGIERE CORRELACIÓN CON ECOGRAFÍA MAMARIA DEBIDO AL PATRÓN MAMOGRÁFICO.